EDAD: 51 años
INDICACIÓN: Nódulo en mama izquierda - Control
ANTECEDENTES FAMILIARES: No
TERAPIA HORMONAL: No
FUM: hace más de 1 año
NÚMERO DE HIJOS: 0

MAMOGRAFÍA DIGITALIZADA BILATERAL CRÁNEO-CAUDAL Y MEDIO LATERAL OBLÍCUAS
No se observan alteraciones cutáneas ni del pezón.
Las mamas están compuestas por sectores dispersos de densidad fibroglandular (mamas tipo b).
En el CSE, plano anterior de la mama izquierda, se visualiza una imagen nodular ovalada, isodensa, circunscrita, de 10 mm de diámetro mayor, sin cambios significativos con respecto a mamografía anterior.
No se observan calcificaciones sospechosas.
Se evidencian calcificaciones redondeadas aisladas en ambas mamas.
Imagen nodular con carácter ganglionar, en la región pectoaxilar izquierda.
CONCLUSIÓN:
- Imagen nodular de naturaleza a determinar en mama izquierda.
- Calcificaciones con caracteres benignos en ambas mamas.
- Bi-rads 0 (según la ACR). Requerirá de estudio complementario.
RECOMENDACIONES:
- Se sugiere correlación con ecografía mamaria para posterior recategorización.